Edad: 40 años
Motivo: Mamas con prótesis
Historia familiar: No
Terapia hormonal: No
Última menstruación: el mes pasado
Número de hijos: 2
MAMOGRAFÍA DIGITALIZADA BILATERAL CRÁNEO-CAUDAL Y MEDIO LATERAL OBLÍCUAS Y TÉCNICA DE EKLUND EN INCIDENCIA CC
Mamas con prótesis de ubicación retroglandular.
Las mamas son heterogéneamente densas, que podrían ocultar algunos nódulos pequeños (mamas tipo c).
Los implantes se presentan íntegros, sin deformaciones ni desplazamientos
No se evidencian calcificaciones sospechosas.
Se visualizan calcificaciones redondeadas aisladas en ambas mamas.
Imágenes nodulares visualizados parcialmente, con caracteres ganglionares, en ambas regiones pectoaxilares.
CONCLUSIÓN:
-   MAMAS CON PROTESIS.
-   MAMAS CON ÁREAS DENSAS.
-   CALCIFICACIONES CON CARACTERES BENIGNOS EN AMBAS MAMAS.
-  BI-RADS 2 (Según la ACR).
RECOMENDACIONES:
- SUERIMOS CORRELACIÓN CON ECOGRAFÍA MAMARIA.